EDAD: 55 años
INDICACIÓN: Control
HISTORIA FAMILIAR: No
TERAPIA HORMONAL: No
ÚLTIMA MENSTRUACIÓN: hace 10 años
HIJOS: 3

MAMOGRAFÍA DIGITAL BILATERAL CRÁNEO-CAUDAL Y MEDIO LATERAL OBLÍCUAS
NO SE OBSERVAN ALTERACIONES CUTÁNEAS NI DEL MAMELÓN.
LAS MAMAS ESTÁN COMPUESTAS POR SECTORES DISPERSOS DE DENSIDAD FIBROGLANDULAR (MAMAS TIPO B).
EN EL CII, PLANO POSTERIOR DE LA MAMA IZQUIERDA, SE VISUALIZA UNA IMAGEN NODULAR OVALDA, ISODENSA, CIRCUNSCRITA, DE 5 MM DE DIÁMETRO, LA CUAL SEGÚN LA ECTOSCOPÍA CORRESPONDERÍA A NEVUS CUTÁNEO.
NO SE OBSERVAN CALCIFICACIONES SOSPECHOSAS.
SE EVIDENCIAN CALCIFICACIONES PUNTIFORMES AISLADAS EN AMBAS MAMAS.
IMÁGENES NODULARES CON CARACTERES GANGLIONARES EN AMBAS REGIONES PECTOAXILARES.
SIN CAMBIOS SIGNIFICATIVOS CON RESPECTO A MAMOGRAFÍAS ANTERIORES REALIZADAS EN EL 2020 Y 2021 EN ESTE MISMO SERVICIO.
CONCLUSIÓN:
- CALCIFICACIONES CON CARACTERES BENIGNOS EN AMBAS MAMAS.
- BI-RADS 2 (Según la ACR).
RECOMENDACIONES:
- SE SUGIERE CORRELACIÓN CON ECOGRAFÍA MAMARIA Y CONTROL MAMOGRÁFICO ANUAL.